EDAD: 45 años
MOTIVO: Control
ANTECEDENTES FAMILIARES: No
TERAPIA HORMONAL: No
FUM: este mes
NÚMERO DE HIJOS: 0
MAMOGRAFÍA DIGITALIZADA BILATERAL CRÁNEO-CAUDAL Y MEDIO LATERAL OBLÍCUAS
No se observan alteraciones cutáneas ni del pezón.
Las mamas se presentan heterogéneamente densas que podría ocultar algunos nódulos pequeños (ACR tipo c).
No se visualizan calcificaciones sospechosas de malignidad.
Se evidencian calcificaciones puntiformes aisladas en ambas mamas.
Las regiones pectoaxilares abarcadas se presentan libres.
No contamos con estudios anteriores para informe comparativo.
CONCLUSIÓN Y VALORACIÓN:
- Mamas con áreas densas.
- Calcificaciones con caracteres benignos en la mama izquierda.
- BI-RADS ® 2 (según la ACR).
RECOMENDACIONES:
- Se sugiere correlación con ecografía mamaria debido al patrón mamográfico.